Edad: 39 años
Motivo: Nódulos mamarios - Control
Antecedentes familiares: No
Tratamiento hormonal: No
Última menstruación: este mes
Número de hijos: 7

MAMOGRAFÍA DIGITALIZADA BILATERAL CRÁNEO-CAUDAL Y MEDIO LATERAL OBLÍCUAS
No se observan alteraciones cutáneas ni del pezón.
Las mamas se presentan heterogéneamente densas que podría ocultar algunos nódulos pequeños (ACR tipo c).
En ambas mamas se visualizan varias imágenes nodulares, más numerosas del lado izquierdo, ovaladas, isodensas, algunas circunscritas y otras de márgenes oscurecidos, que miden entre 5 y 8 mm de diámetro mayor, ya delimitadas en mamografía anterior.
No se visualizan calcificaciones sospechosas de malignidad.
Imágenes nodulares con caracteres ganglionares en ambas regiones pectoaxilares, algunos parcialmente visualizados.
CONCLUSIÓN Y VALORACIÓN:
- Mamas con áreas densas.
- Imágenes nodulares en ambas mamas, las cuales, según ecografía mamaria practicada en la fecha de hoy, corresponderían, las del lado izquierdo a formaciones nodulares sólidas ya conocidas y sin cambios, y las del lado derecho, sin traducción ecográfica.
- En confrontación mamográfica y ecográfica, corresponde a BI-RADS ® 3 (según la ACR).
RECOMENDACIONES:
- Se sugiere control ecográfico semestral y control mamográfico según criterio del médico tratante.